Edad: 58 años
Indicación: Control
Historia familiar: No
Terapia hormonal: No
Última menstruación: hace 13 años
Hijos: 2

MAMOGRAFÍA DIGITALIZADA BILATERAL CRÁNEO-CAUDAL Y MEDIO LATERAL OBLÍCUAS
NO SE OBSERVAN ALTERACIONES CUTÁNEAS NI DEL PEZÓN.
LAS MAMAS ESTÁN COMPUESTAS POR SECTORES DISPERSOS DE DENSIDAD FIBROGLANDULAR, OBSERVÁNDOSE MAYOR CONFLUENCIA ESTROMAL EN AMBOS CUADRANTES SUPEROEXTERNOS (MAMAS TIPO B).
EN LA UNIÓN DE CUADRANTES, PLANO MEDIO DE LA MAMA DERECHA, IMPRESIONA UNA IMAGEN NODULAR OVALADA, ISODENSA Y DE MÁRGENES OSCURECIDOS, DE 6 MM DE DIÁMETRO MAYOR.
NO SE OBSERVAN CALCIFICACIONES SOSPECHOSAS.
IMÁGENES NODULARES CON CARACTERES GANGLIONARES EN AMBAS REGIONES PECTOAXILARES, ALGUNOS PARCIALMENTE VISUALIZADOS.
CONCLUSIÓN:
- IMAGEN NODULAR DE NATURALEZA A DETERMINAR EN LA MAMA DERECHA.
- BI-RADS 0 (Según la ACR). Requerirá de estudio complementario.
RECOMENDACIONES:
- SE SUGIERE ECOGRAFÍA MAMARIA PARA POSTERIOR RECATEGORIZACIÓN.